EDAD: 44 años
INDICACIÓN: Control
HISTORIA FAMILIAR: No
TRATAMIENTO HORMONAL: No
FUM: hace 2 meses
NÚMERO DE HIJOS: 2

MAMOGRAFÍA DIGITAL BILATERAL CRÁNEO-CAUDAL Y MEDIO LATERAL OBLÍCUAS
NO SE OBSERVAN ALTERACIONES CUTÁNEAS NI DEL MAMELÓN.-
LAS MAMAS SE PRESENTAN HETEROGÉNEAMENTE DENSAS QUE PODRÍA OCULTAR ALGUNOS NÓDULOS PEQUEÑOS (MAMAS TIPO C).-
NO SE OBSERVAN  CALCIFICACIONES SOSPECHOSAS.-
SE VISUALIZAN CALCIFICACIONES PUNTIFORMES AISLADAS EN AMBAS MAMAS.
IMÁGENES NODULARES CON CARACTERES GANGLIONARES DE ASPECTO HABITUAL EN AMBAS REGIONES PECTOAXILARES.-
CONCLUSIÓN:
- MAMAS CON ÁREAS DENSAS.-
- CALCIFICACIONES CON CARACTERES BENIGNOS EN AMBAS MAMAS.-
- BI-RADS 2 (Según la ACR).-
RECOMENDACIONES:
- SE SUGIERE ECOGRAFÍA MAMARIA DEBIDO AL PATRÓN MAMOGRÁFICO.-